EDAD: 47 años
MOTIVO: Control
HISTORIA FAMILIAR: No
TRATAMIENTO HORMONAL: ACO
ÚLTIMA MENSTRUACIÓN: este mes
NÚMERO DE HIJOS: 1

MAMOGRAFÍA DIGITAL BILATERAL CRÁNEO-CAUDAL Y MEDIO LATERAL OBLÍCUAS
NO SE OBSERVAN ALTERACIONES CUTÁNEAS NI DEL MAMELÓN.-
LAS MAMAS SE PRESENTAN HETEROGÉNEAMENTE DENSAS EN AMBAS REGIONES RETROAREOLARES, QUE PODRÍA OCULTAR ALGUNOS NÓDULOS PEQUEÑOS, EL RESTO DE LAS DOS MAMAS SE COMPONE PRINCIPALMENTE DE TEJIDO ADIPOSO (MAMAS TIPO C).-
NO SE OBSERVAN  CALCIFICACIONES SOSPECHOSAS.-
SE EVIDENCIAN CALCIFICACIONES VASCULARES INCIPIENTES Y PUNTIFORMES AISLADAS EN AMBAS MAMAS.-
IMAGEN NODULAR CON CARÁCTER GANGLIONAR EN LA REGIÓN PECTOAXILAR IZQUIERDA.-
CONCLUSIÓN:
- MAMAS CON ÁREAS DENSAS.-
- CALCIFICACIONES CON CARACTERES BENIGNOS EN AMBAS MAMAS.-
- BI-RADS 2 (Según la ACR).-
RECOMENDACIONES:
- SE SUGIERE CORRELACIÓN CON ECOGRAFÍA MAMARIA DEBIDO AL PATRÓN MAMOGRÁFICO.-